Edad: 50 años
Motivo: Control
Antecedentes familiares: Tía(s)
Terapia hormonal: No
FUM: hace 2 años
Número de hijos: 3

MAMOGRAFÍA DIGITALIZADA BILATERAL CRÁNEO-CAUDAL Y MEDIO LATERAL OBLÍCUAS
No se observan alteraciones cutáneas ni del pezón.
Las mamas se presentan heterogéneamente densas que podrían ocultar algunos nódulos pequeños (mamas tipo c).
En ambas mamas impresionan algunas opacidades nodulares ovaladas, isodensas y de márgenes oscurecidos, que miden entre 4 y 6 mm de diámetro mayor.
No se observan calcificaciones sospechosas.
Se visualizan calcificaciones redondeadas aisladas en ambas mamas.
Imágenes nodulares con caracteres ganglionares en ambas regiones pectoaxilares.
Sin cambios significativos con respecto a mamografía anterior.
CONCLUSIÓN:
- Mamas con áreas densas.
- Opacidades nodulares de naturaleza a determinar en ambas mamas.
- Calcificaciones con caracteres benignos en ambas mamas.
Ecografía mamaria previa informa quistes simples en mama izquierda.
- Bi-rads 2 (según la ACR).
RECOMENDACIONES:
- Se sugiere correlación con ecografía mamaria actualizada y control mamográfico anual.